EDAD: 77 años
MOTIVO: Control
ANTECEDENTES FAMILIARES: Hija
TERAPIA HORMONAL: T4
ÚLTIMA MENSTRUACIÓN: hace 21 años
HIJOS: 2

MAMOGRAFÍA DIGITALIZADA BILATERAL CRÁNEO-CAUDAL Y MEDIO LATERAL OBLÍCUAS
No se observan alteraciones cutáneas ni del pezón.
Las mamas se presentan heterogéneamente densas que podrían ocultar algunos nódulos pequeños (mamas tipo c).
En ambas mamas se visualizan varios grupos de calcificaciones groseras, en “palomitas de maíz”, compatibles con fibroadenomas involutivos calcificados.
No se observan calcificaciones sospechosas.
Se evidencian calcificaciones vasculares y redondeadas aisladas en ambas mamas.
Imágenes nodulares con caracteres ganglionares en ambas regiones pectoaxilares.
Sin cambios significativos con respecto a mamografías anteriores.
CONCLUSIÓN:
- Mamas con áreas densas.
- Imágenes compatibles con fibroadenomas calcificados en ambas mamas.
- Calcificaciones con caracteres benignos en ambas mamas.
- Bi-rads 2 (según la ACR).
RECOMENDACIONES:
- Se sugiere correlación con ecografía mamaria debido al patrón mamográfico y control mamográfico anual.